Edad: 50 años
Motivo del estudio: Primer control mamográfico
Historia familiar: No
Terapia hormonal: No
FUM: este mes
Hijos: 3

MAMOGRAFÍA DIGITAL BILATERAL CRÁNEO-CAUDAL Y MEDIO LATERAL OBLÍCUAS
NO SE OBSERVAN ALTERACIONES CUTÁNEAS NI DEL MAMELÓN.
LAS MAMAS ESTÁN COMPUESTAS POR SECTORES DISPERSOS DE DENSIDAD FIBROGLANDULAR (MAMAS TIPO B).
NO SE OBSERVAN CALCIFICACIONES SOSPECHOSAS.
SE VISUALIZAN CALCIFICACIONES PUNTIFORMES AISLADAS EN AMBAS MAMAS.
IMÁGENES NODULARES CON CARACTERES GANGLIONARES EN AMBAS REGIONES PECTOAXILARES.
CONCLUSIÓN:
- CALCIFICACIONES CON CARACTERES BENIGNOS EN AMBAS MAMAS.
- BI-RADS 2 (Según la ACR).
RECOMENDACIONES:
- SE SUGIERE CORRELACIÓN CON ECOGRAFÍA MAMARIA Y CONTROL MAMOGRÁFICO ANUAL.